EDAD: 62 años
INDICACIÓN: Reducción mamaria bilateral - Control
HISTORIA FAMILIAR: No
TERAPIA HORMONAL: No
FUM: hace 12 años
HIJOS: 1
MAMOGRAFÍA DIGITAL BILATERAL CRÁNEO-CAUDAL Y MEDIO LATERAL OBLÍCUAS
LAS MAMAS SE PRESENTAN HETEROGÉNEAMENTE DENSAS QUE PODRÍA OCULTAR ALGUNOS NÓDULOS PEQUEÑOS (MAMAS TIPO C).
EN AMBAS MAMAS SE OBSERVAN ÁREAS DE DISTORSIÓN PARENQUIMATOSA, A CORRELACIONAR CON ANTECEDENTE QUIRÚRGICO.
NO SE OBSERVAN CALCIFICACIONES SOSPECHOSAS.
SE VISUALIZAN CALCIFICACIONES PUNTIFORMES AISLADAS EN AMBAS MAMAS.
IMÁGENES NODULARES CON CARACTERES GANGLIONARES EN AMBAS REGIONES PECTOAXILARES.
SIN CAMBIOS SIGNIFICATIVOS CON RESPECTO A MAMOGRAFÍA ANTERIOR.
CONCLUSIÓN:
- MAMAS CON ÁREAS DENSAS.
- ÁREAS DE DISTORSIÓN PARENQUIMATOSA EN AMBAS MAMAS, EN PROBABLE RELACIÓN A CAMBIOS POSQUIRÚRGICOS.
- CALCIFICACIONES CON CARACTERES BENIGNOS EN AMBAS MAMAS.
- BI-RADS 2 (Según la ACR).
RECOMENDACIONES:
- SE SUGIERE CORRELACIÓN CON ECOGRAFÍA MAMARIA DEBIDO AL PATRÓN MAMOGRÁFICO Y CONTROL MAMOGRÁFICO ANUAL.